EDAD: 63 años
MOTIVO DEL ESTUDIO: Control
HISTORIA FAMILIAR: No
TRATAMIENTO HORMONAL: No
ÚLTIMA MENSTRUACIÓN: hace 8 años
NÚMERO DE HIJOS: 3

MAMOGRAFÍA DIGITALIZADA BILATERAL CRÁNEO-CAUDAL Y MEDIO LATERAL OBLÍCUAS
No se observan alteraciones cutáneas ni del pezón.
Las mamas están compuestas por sectores dispersos de densidad fibroglandular (ACR tipo b).
Se evidencian calcificaciones puntiformes aisladas en ambas mamas y dos calcificaciones groseras en la mama izquierda.
No se visualizan calcificaciones sospechosas de malignidad.
Imágenes nodulares con caracteres ganglionares en ambas regiones pectoaxilares.
En estudio actual impresiona una ligera disminución de la densidad mamaria, en relación a mamografía anterior.
Ecografía mamaria practicada en la fecha de hoy informa mamas ecográficamente normales.
CONCLUSIÓN Y VALORACIÓN:
- Calcificaciones con caracteres benignos en ambas mamas.
- BI-RADS ® 2 (según la ACR).
RECOMENDACIONES:
- Se sugiere control anual.